Edad: 45 años
Motivo: Nódulo en mama izquierda por ecografía
Antecedentes familiares: No
Tratamiento hormonal: No
Última menstruación: el mes pasado
Hijos: 2
MAMOGRAFÍA DIGITALIZADA BILATERAL CRÁNEO-CAUDAL Y MEDIO LATERAL OBLÍCUAS
No se observan alteraciones cutáneas ni del pezón.
Las mamas son muy densas, lo que disminuye la sensibilidad mamográfica (ACR tipo d).
En ambas mamas impresionan algunas opacidades nodulares ovaladas, isodensas y de márgenes oscurecidos, que miden entre 3 y 7 mm de diámetro mayor.
No se observan calcificaciones sospechosas de malignidad.
Se evidencian calcificaciones puntiformes aisladas en ambas mamas.
Imágenes nodulares con caracteres ganglionares, en ambas regiones pectoaxilares.
CONCLUSIÓN:
- Mamas densas.
- Opacidades nodulares en ambas mamas.
- Calcificaciones con caracteres benignos en ambas mamas.
Ecografía mamaria previa informa nódulo sólido en mama izquierda.
- BI-RADS ® 3 (según la ACR).
RECOMENDACIONES:
Se sugiere control ecográfico semestral y control mamográfico según criterio del médico tratante.